Edad: 42 años
Motivo del estudio: Nódulo palpable retroareolar derecho
Historia familiar: No
Tratamiento hormonal: No
Última menstruación: este mes
Hijos: 1

MAMOGRAFÍA DIGITAL BILATERAL CRÁNEO-CAUDAL Y MEDIO LATERAL OBLÍCUAS
NO SE OBSERVAN ALTERACIONES CUTÁNEAS NI DEL MAMELÓN.
LAS MAMAS ESTÁN COMPUESTAS POR SECTORES DISPERSOS DE DENSIDAD FIBROGLANDULAR (MAMAS TIPO B).
NO SE OBSERVAN CALCIFICACIONES SOSPECHOSAS.
SE VISUALIZAN CALCIFICACIONES AISLADAS CON CARACTERES DE BENIGNIDAD EN AMBAS MAMAS.
LAS REGIONES PECTOAXILARES ABARCADAS SE PRESENTAN LIBRES.
CONCLUSIÓN:
- CALCIFICACIONES CON CARACTERES BENIGNOS EN AMBAS MAMAS.
- BI-RADS 2 (Según la ACR).
RECOMENDACIONES:
- SE SUGIERE CORRELACIÓN CON ECOGRAFÍA MAMARIA DEBIDFO AL ANTECEDENTE DE LA PACIENTE Y CONTROLES SEGÚN CRITERIO DEL MÉDICO TRATANTE.